EDAD: 63 años
MOTIVO: Control
ANTECEDENTES FAMILIARES: No
TRATAMIENTO HORMONAL: No
FUM: hace 10 años
NÚMERO DE HIJOS: 3

MAMOGRAFÍA DIGITALIZADA BILATERAL CRÁNEO-CAUDAL Y MEDIO LATERAL OBLÍCUAS
No se observan alteraciones cutáneas ni del pezón.
Las mamas están compuestas por sectores dispersos de densidad fibroglandular (ACR tipo b).
Se evidencian calcificaciones puntiformes aisladas en ambas mamas.
No se visualizan calcificaciones sospechosas de malignidad.
Imagen nodular con carácter ganglionar, en la región pectoaxilar izquierda.
En estudio actual impresiona una ligera disminución de la densidad mamaria, en relación a mamografías anteriores.
CONCLUSIÓN Y VALORACIÓN:
- Calcificaciones con caracteres benignos en ambas mamas.
- BI-RADS ® 2 (según la ACR).
RECOMENDACIONES:
- Se sugiere control anual.